Edad: 42 años
Motivo del estudio: Mamas con prótesis
Antecedentes familiares: No
Terapia hormonal: No
FUM: este mes
Número de hijos: 2

MAMOGRAFÍA DIGITALIZADA BILATERAL CRÁNEO-CAUDAL, MEDIO LATERAL OBLÍCUAS Y TÉCNICA DE EKLUND EN INCIDENCIA CC
Mamas con prótesis de ubicación retroglandular.
Las mamas son heterogéneamente densas, que podrían ocultar algunos nódulos pequeños (mamas tipo c).
Los implantes se presentan íntegros, sin deformaciones ni desplazamientos
No se evidencian calcificaciones sospechosas.
Se visualizan calcificaciones puntiformes aisladas en ambas mamas.
Imágenes nodulares con caracteres ganglionares en ambas regiones pectoaxilares.
CONCLUSIÓN:
-   Mamas con prótesis.
-   Mamas con áreas densas.
-   Calcificaciones con caracteres benignos en ambas mamas.
-   Bi-rads 2 (según la ACR).
RECOMENDACIONES:
- Sugerimos correlación con ecografía mamaria.